Edad: 40 años
Motivo del estudio: Mamas con prótesis - Control
Historia familiar: No
Terapia hormonal: No
Última menstruación: el mes pasado
Número de hijos: 2
MAMOGRAFÍA DIGITALIZADA BILATERAL CRÁNEO-CAUDAL Y MEDIO LATERAL OBLÍCUAS Y TÉCNICA DE EKLUND EN INCIDENCIAS CC
Mamas con prótesis de ubicación retropectoral.
Las mamas están compuestas por sectores dispersos de densidad fibroglandular (ACR tipo b).
Los implantes se presentan íntegros, sin deformaciones ni desplazamientos.
Se visualizan calcificaciones cutáneas difusas en ambas mamas.
No se observan calcificaciones sospechosas de malignidad.
Imágenes nodulares con caracteres ganglionares en ambas regiones pectoaxilares.
No se cuenta con estudios anteriores para informe comparativo.
CONCLUSIÓN Y VALORACIÓN:
-  Mamas con prótesis.
- Calcificaciones con caracteres benignos en ambas mamas.
-  BI-RADS ® 2 (según la ACR).
RECOMENDACIONES:
- Se sugiere correlación con ecografía mamaria y control mamográfico anual.